Edad: 50 años
Motivo: Control
Historia familiar: No
Terapia hormonal: No
Última menstruación: el mes pasado
Hijos: 1

MAMOGRAFÍA DIGITALIZADA BILATERAL CRÁNEO-CAUDAL Y MEDIO LATERAL OBLÍCUAS
No se observan alteraciones cutáneas ni del pezón.
Las mamas están compuestas por sectores dispersos de densidad fibroglandular (ACR tipo b).
Se evidencian calcificaciones puntiformes aisladas en ambas mamas.
No se visualizan calcificaciones sospechosas de malignidad.
Imágenes nodulares con caracteres ganglionares, en ambas regiones pectoaxilares.
En región pectoaxilar izquierda impresiona mama supernumeraria.
Sin cambios significativos con respecto a mamografía anterior.
IMPRESIÓN DIAGNÓSTICA Y VALORACIÓN:
- Calcificaciones con caracteres benignos en ambas mamas.
- Imagen sugerente de mama axilar izquierda.
- BI-RADS ® 2 (según la ACR).
RECOMENDACIONES:
- Se sugiere control anual.